Edad: 44 años
Motivo: Control
Historia familiar: No
Terapia hormonal: No
FUM: hace 6 años
Hijos: 2
MAMOGRAFÍA DIGITAL BILATERAL CRÁNEO-CAUDAL Y MEDIO LATERAL OBLÍCUAS
NO SE OBSERVAN ALTERACIONES CUTÁNEAS NI DEL MAMELÓN.
LAS MAMAS SE PRESENTAN HETEROGÉNEAMENTE DENSAS QUE PODRÍA OCULTAR ALGUNOS NÓDULOS PEQUEÑOS (MAMAS TIPO C).
NO SE OBSERVAN CALCIFICACIONES SOSPECHOSAS.
SE VISUALIZAN CALCIFICACIONES PUNTIFORMES AISLADAS EN AMBAS MAMAS.
IMÁGENES NODULARES CON CARACTERES GANGLIONARES EN LA REGIÓN PECTOAXILAR DERECHA.
MAMOGRAFÍA Y ECOGRAFÍA MAMARIA REALIZADAS EN EL 2018 INFORMAN ESTUDIOS DENTRO DE LOS PARÁMETROS NORMALES.
CONCLUSIÓN:
- MAMAS CON ÁREAS DENSAS.
- CALCIFICACIONES CON CARACTERES BENIGNOS EN AMBAS MAMAS.
- BI-RADS 2 (Según la ACR).
RECOMENDACIONES:
- SE SUGIERE CORRELACIÓN CON ECOGRAFÍA MAMARIA ACTUALIZADA Y CONTROLES HABITUALES.